EDAD: 46 años
INDICACIÓN: Control
HISTORIA FAMILIAR: No
TERAPIA HORMONAL: No
ÚLTIMA MENSTRUACIÓN: hace más de 1 año
NÚMERO DE HIJOS: 2
MAMOGRAFÍA DIGITAL BILATERAL CRÁNEO-CAUDAL Y MEDIO LATERAL OBLÍCUAS
NO SE OBSERVAN ALTERACIONES CUTÁNEAS NI DEL MAMELÓN.
LAS MAMAS ESTÁN COMPUESTAS POR SECTORES DISPERSOS DE DENSIDAD FIBROGLANDULAR (MAMAS TIPO B).
EN EL CSE, PLANO POSTERIOR DE AMBAS MAMAS, SE VISUALIAN DOS IMÁGENES NODULARES OVALADAS, ISODENSAS, CIRCUNSCRITAS, LA DEL LADO DERECHO MIDE 4 MM Y LA DEL IZQUIERDO 5 MM DE DIÁMETRO MAYOR, CON CARACTERES DE GANGLIOS LINFÁTICOS INTRAMAMARIOS.
NO SE OBSERVAN CALCIFICACIONES SOSPECHOSAS.
IMÁGENES NODULARES CON CARACTERES GANGLIONARES EN AMBAS REGIONES PECTOAXILARES.
AMBAS REGIONES PECTOAXILARES LIGERAMENTE PROMINENTES, A EXPENSAS DE TEJIDO ADIPOSO.
CONCLUSIÓN:
- IMÁGENES NODULARES CON CARACTERES DE GLI EN AMBAS MAMAS.
- BI-RADS 2 (Según la ACR).
RECOMENDACIONES:
- SE SUGIERE CONTROL MAMOGRÁFICO ANUAL.